EDAD: 49 años
MOTIVO: Primer control mamográfico
HISTORIA FAMILIAR: No
TRATAMIENTO HORMONAL: No
ÚLTIMA MENSTRUACIÓN: hace 2 años
HIJOS: 3
MAMOGRAFÍA DIGITALIZADA BILATERAL CRÁNEO-CAUDAL Y MEDIO LATERAL OBLÍCUAS
No se observan alteraciones cutáneas ni del pezón.
Las mamas están compuestas por sectores dispersos de densidad fibroglandular (ACR tipo b).
No se visualizan calcificaciones sospechosas de malignidad.
Imágenes nodulares con caracteres ganglionares, en ambas regiones pectoaxilares.
No se cuenta con estudios previos para informe comparativo.
IMPRESIÓN DIAGNÓSTICA Y VALORACIÓN:
- Mamografía dentro de los parámetros normales para la edad de la paciente.
- BI-RADS ® 1 (según la ACR).
RECOMENDACIONES:
- Se sugiere control mamográfico anual.